Edad: 50 años
Motivo del estudio: Control
Historia familiar: No
Tratamiento hormonal: No
Última menstruación: hace 7 meses
Número de hijos: 3

MAMOGRAFÍA DIGITAL BILATERAL CRÁNEO-CAUDAL Y MEDIO LATERAL OBLÍCUAS
NO SE OBSERVAN ALTERACIONES CUTÁNEAS NI DEL MAMELÓN.
LAS MAMAS ESTÁN COMPUESTAS POR SECTORES DISPERSOS DE DENSIDAD FIBROGLANDULAR (MAMAS TIPO B).
EN EL CII, PLANO ANTERIOR DE LA MAMA IZQUIERDA, SE VISUALIZA UNA IMAGEN NODULAR OVALADA, ISODENSA, CIRCUNSCRIPTA, DE 5 MM DE DIÁMETRO MAYOR, CON CARACTERES DE GANGLIO LINFÁTICO INTRAMAMARIO.
NO SE OBSERVAN CALCIFICACIONES SOSPECHOSAS.
SE EVIDENCIAN CALCIFICACIONES PUNTIFORMES AISLADAS EN AMBAS MAMAS.
IMÁGENES NODULARES CON CARACTERES GANGLIONARES EN AMBAS REGIONES PECTOAXILARES.
SIN CAMBIOS SIGNIFICATIVOS CON RESPECTO A MAMOGRAFÍA ANTERIOR DE FECHA 05-09-20.
CONCLUSIÓN:
- IMAGEN NODULAR CON CARÁCTER DE GLI EN MAMA IZQUIERDA.
- CALCIFICACIONES CON CARACTERES BENIGNOS EN AMBAS MAMAS.
- BI-RADS 2 (Según la ACR).
RECOMENDACIONES:
- SE SUGIERE CONTROL MAMOGRÁFICO ANUAL.